Edad: 59 años
Motivo: Control
Historia familiar: No
Tratamiento hormonal: No
Última menstruación: hace 20 años

MAMOGRAFÍA DIGITAL BILATERAL CRÁNEO-CAUDAL Y MEDIO LATERAL OBLÍCUAS
NO SE OBSERVAN ALTERACIONES CUTÁNEAS NI DEL MAMELÓN.
LAS MAMAS ESTÁN COMPUESTAS POR TEJIDO ADIPOSO CASI EN SU TOTALIDAD (MAMAS TIPO A).
EN EL CSE, PLANO POSTERIOR DE LA MAMA DERECHA, SE VISUALIZA UNA IMAGEN NODULAR OVALADA, ISODENSA, CIRCUNSCRITA, DE 5 MM DE DIÁMETRO MAYOR, CON CARACTERES DE GANGLIO LINFÁTICO INTRAMAMARIO.
NO SE OBSERVAN CALCIFICACIONES SOSPECHOSAS.
SE EVIDENCIAN CALCIFICACIONES PUNTIFORMES AISLADAS EN AMBAS MAMAS.
IMÁGENES NODULARES CON CARACTERES GANGLIONARES EN AMBAS REGIONES PECTOAXILARES, LAS DEL LADO DERECHO PARCIALMENTE VISUALIZADAS.
SIN CAMBIOS SIGNIFICATIVOS CON RESPECTO A MAMOGRAFÍA ANTERIOR REALIZADA EN FECHA 05-10-20.
CONCLUSIÓN:
- IMAGEN NODULAR CON CARÁCTER DE GLI EN MAMA DERECHA.
- CALCIFICACIONES CON CARACTERES BENIGNOS EN AMBAS MAMAS.
- BI-RADS 2 (Según la ACR).
RECOMENDACIONES:
- SE SUGIERE CONTROL MAMOGRÁFICO ANUAL.